Edad: 50 años
Motivo del estudio: Mastalgia izquierda - Control
Antecedentes familiares: Tía(s)
Tratamiento hormonal: ACO
FUM: el mes pasado
Número de hijos: 4

MAMOGRAFÍA DIGITAL BILATERAL CRÁNEO-CAUDAL Y MEDIO LATERAL OBLÍCUAS
NO SE OBSERVAN ALTERACIONES CUTÁNEAS NI DEL MAMELÓN.
LAS MAMAS SE PRESENTAN HETEROGÉNEAMENTE DENSAS QUE PODRÍA OCULTAR ALGUNOS NÓDULOS PEQUEÑOS (MAMAS TIPO C).
NO SE OBSERVAN CALCIFICACIONES SOSPECHOSAS.
SE VISUALIZAN CALCIFICACIONES PUNTIFORMES AISLADAS EN AMBAS MAMAS Y UNA REDONDEADA EN LA MAMA DERECHA.
IMÁGENES NODULARES CON CARACTERES GANGLIONARES EN LA REGIÓN PECTOAXILAR IZQUIERDA.
SIN CAMBIOS SIGNIFICATIVOS CON RESPECTO A MAMOGRAFÍA ANTERIOR REALIZADA EL 05-07-19 EN ESTE MISMO SERVICIO.
CONCLUSIÓN:
- MAMAS CON ÁREAS DENSAS.
- CALCIFICACIONES CON CARACTERES BENIGNOS EN AMBAS MAMAS.
- BI-RADS 2 (Según la ACR).
RECOMENDACIONES:
- SE SUGIERE CORRELACIÓN CON ECOGRAFÍA MAMARIA DEBIDO AL PATRÓN MAMOGRÁFICO.